Edad: 62 años
Motivo del estudio: Primer control mamográfico
Historia familiar: No
Tratamiento hormonal: No
Última menstruación: hace 15 años
Hijos: 7
MAMOGRAFÍA DIGITALIZADA BILATERAL CRÁNEO-CAUDAL Y MEDIO LATERAL OBLÍCUAS
No se observan alteraciones cutáneas. Impresiona pezón umbilicado bilateral, más acentuado del lado izquierdo.
Las mamas están compuestas por sectores dispersos de densidad fibroglandular (ACR tipo b).
En la región retroareolar izquierda, se visualiza área de asimetría focal, la cual podría corresponder a una superposición estromal y requerirá de evaluación complementaria.
No se visualizan calcificaciones sospechosas de malignidad.
Se evidencian calcificaciones vasculares incipientes y puntiformes aisladas en ambas mamas.
Imágenes nodulares con caracteres ganglionares en ambas regiones pectoaxilares.
No se cuenta con estudios previos para informe comparativo.
CONCLUSIÓN:
- Área de asimetría focal en mama izquierda.
- Calcificaciones con caracteres benignos en ambas mamas.
- BI-RADS ® 0 (según la ACR).
RECOMENDACIONES:
- Se sugiere ecografía mamaria para posterior recategorización.